Edad: 35 años
Indicación: Control
Antecedentes familiares: Tía(s)
Tratamiento hormonal: No
FUM: este mes
Número de hijos: 2
MAMOGRAFÍA DIGITALIZADA BILATERAL CRÁNEO-CAUDAL Y MEDIO LATERAL OBLÍCUAS
No se observan alteraciones cutáneas ni del pezón.
Las mamas están compuestas por sectores dispersos de densidad fibroglandular (ACR tipo b).
No se visualizan calcificaciones sospechosas de malignidad.
Imágenes nodulares con caracteres ganglionares en ambas regiones pectoaxilares.
Ecografía mamaria realizada en la fecha de hoy informa mamas y regiones axilares ecográficamente normales.
CONCLUSIÓN Y VALORACIÓN:
- Mamografía dentro de los parámetros normales para la edad de la paciente.
- BI-RADS ® 1 (según la ACR).
RECOMENDACIONES:
- Se sugiere controles según criterio del médico tratante.